Edad: 46 años
Indicación: Control
Antecedentes familiares: No
Tratamiento hormonal: No
FUM: este mes
Hijos: 3
MAMOGRAFÍA DIGITAL BILATERAL CRÁNEO-CAUDAL Y MEDIO LATERAL OBLÍCUAS
NO SE OBSERVAN ALTERACIONES CUTÁNEAS NI DEL MAMELÓN.
LAS MAMAS ESTÁN COMPUESTAS POR SECTORES DISPERSOS DE DENSIDAD FIBROGLANDULAR (MAMAS TIPO B).
NO SE OBSERVAN CALCIFICACIONES SOSPECHOSAS.
SE EVIDENCIAN CALCIFICACIONES PUNTIFORMES AISLADAS EN AMBAS MAMAS.
EN AMBAS REGIONES PECTOAXILARES IMPRESIONA ESTROMA MAMARIO ESCASO, COMPATIBLE CON MAMA SUPERNUMERARIA TIPO IV (CLASIFICACIÓN DE KAJAVA).
IMÁGENES NODULARES CON CARACTERES GANGLIONARES, EN AMBAS REGIONES PECTOAXILARES.
SIN CAMBIOS SIGNIFICATIVOS CON RESPECTO A MAMOGRAFÍA ANTERIOR REALIZADA EL 11-06-20 EN ESTE MISMO SERVICIO.
CONCLUSIÓN:
- CALCIFICACIONES CON CARACTERES BENIGNOS EN AMBAS MAMAS.
- IMAGEN SUGERENTE DE MAMA AXILAR BILATERAL.
- BI-RADS 2 (Según la ACR).
RECOMENDACIONES:
- SE SUGIERE CORRELACIÓN CON ECOGRAFÍA MAMARIA Y CONTROL MAMOGRÁFICO ANUAL.